EDAD: 59 años
MOTIVO DEL ESTUDIO: Mastectomía derecha por Cancer
ANTECEDENTES FAMILIARES: Tía(s)
TRATAMIENTO HORMONAL: No
FUM: hace 6 años
NÚMERO DE HIJOS: 3

MAMOGRAFÍA DIGITALIZADA IZQUIERDA CRÁNEO-CAUDAL, MEDIO LATERAL OBLÍCUA Y LATERAL ESTRICTA
No se observan alteraciones cutáneas ni del pezón.
La mama está compuesta por sectores dispersos de densidad fibroglandular (ACR tipo b).
Se evidencian calcificaciones vasculares incipientes.
No se visualizan calcificaciones sospechosas de malignidad.
Imágenes nodulares con caracteres ganglionares, en la región pectoaxilar.
No se cuenta con estudios previos para informe comparativo.
CONCLUSIÓN Y VALORACIÓN:
- Mama con áreas densas.
- Calcificaciones con caracteres benignos.
- BI-RADS ® 2 (según la ACR).
RECOMENDACIONES:
- Se sugiere control mamográfico anual.